Edad: 71 años
Indicación: Control
Antecedentes familiares: No
Terapia hormonal: No
Última menstruación: hace 17 años
Número de hijos: 3
MAMOGRAFÍA DIGITAL BILATERAL CRÁNEO-CAUDAL Y MEDIO LATERAL OBLÍCUAS
NO SE OBSERVAN ALTERACIONES CUTÁNEAS NI DEL MAMELÓN.
LAS MAMAS SON MUY DENSAS, LO QUE DISMINUYE LA SENSIBILIDAD MAMOGRÁFICA (MAMAS TIPO D).
EN AMBAS MAMAS IMPRESIONAN ALGUNAS OPACIDADES NODULARES OVALADAS, ISODENSAS Y DE MÁRGENES OSCURECIDOS, QUE MIDEN ENTRE 5 Y 12 MM DE DIÁMETRO MAYOR.
NO SE OBSERVAN CALCIFICACIONES SOSPECHOSAS.
SE EVIDENCIAN CALCIFICACIONES VASCULARES Y REDONDEADAS AISLADAS EN AMBAS MAMAS.
IMÁGENES NODULARES CON CARACTERES GANGLIONARES EN LA REGIÓN PECTOAXILAR DERECHA, UNA DE ELLA CON CALCIFICACIONES.
SIN CAMBIOS SIGNIFICATIVOS CON RESPECTO A MAMOGRAFÍA ANTERIOR REALIZADA EN FECHA 29-01-20 EN ESTE MISMO SERVICIO.
CONCLUSIÓN:
- MAMAS DENSAS.
- OPACIDADES NODULARES DE NATURALEZA A DETERMINAR EN AMBAS MAMAS.
- CALCIFICACIONES CON CARACTERES BENIGNOS EN AMBAS MAMAS.
- BI-RADS 0 (Según la ACR). Requerirá de estudio complementario.
RECOMENDACIONES:
- SE SUGIERE ECOGRAFÍA MAMARIA PARA POSTERIOR RECATEGORIZACIÓN.